EDAD: 60 años
MOTIVO DEL ESTUDIO: Biopsia percutánea de nódulo de la mama derecha en el 2019
ANTECEDENTES FAMILIARES: No
TERAPIA HORMONAL: No
ÚLTIMA MENSTRUACIÓN: hace 7 años
HIJOS: 3

MAMOGRAFÍA DIGITAL BILATERAL CRÁNEO-CAUDAL Y MEDIO LATERAL OBLÍCUAS
Las mamas se presentan heterogéneamente densas que podría ocultar algunos nódulos pequeños (mamas tipo c).
En ambas mamas se visualizan varias imágenes nodulares ovaladas, isodensas, circunscritas, que miden entre 5 y 13 mm de diámetro mayor, algunas del lado izquierdo, con calcificaciones groseras, en “palomitas de maíz” asociadas, sin cambios significativos con respecto a mamografía anterior.
No se observan calcificaciones sospechosas.
Se evidencian calcificaciones vasculares y redondeadas aisladas en ambas mamas.
Imágenes nodulares con caracteres ganglionares en ambas regiones pectoaxilares.
CONCLUSIÓN:
- Mamas con áreas densas.
- Calcificaciones con caracteres benignos en ambas mamas.
- Imágenes nodulares en ambas mamas, las cuales, según ecografía mamaria anterior, corresponderían a formaciones nodulares sólidas, probables fibroadenomas.
-  BI-RADS 2 (Según la ACR).
RECOMENDACIONES:
- Se sugiere correlación con ecografía mamaria actualizada y control mamográfico anual.